Edad: 35 años
Motivo del estudio: Primer control mamográfico
Historia familiar: Tía(s)
Tratamiento hormonal: No
Última menstruación: este mes
Número de hijos: 1
MAMOGRAFÍA DIGITALIZADA BILATERAL CRÁNEO-CAUDAL Y MEDIO LATERAL OBLÍCUAS
NO SE OBSERVAN ALTERACIONES CUTÁNEAS NI DEL PEZÓN.
LAS MAMAS SE PRESENTAN HETEROGÉNEAMENTE DENSAS QUE PODRÍA OCULTAR ALGUNOS NÓDULOS PEQUEÑOS (MAMAS TIPO C).
EN LA REGIÓN RETROAREOLAR DE LA MAMA IZQUIERDA, SE VISUALIZA UNA IMAGEN NODULAR OVALADA, HIPERDENSA, CIRCUNSCRITA, DE 20 MM DE DIÁMETRO MAYOR.
NO SE OBSERVAN CALCIFICACIONES SOSPECHOSAS.
IMAGEN NODULAR CON CARÁCTER GANGLIONAR EN LA REGIÓN PECTOAXILAR DERECHA.
CONCLUSIÓN:
- MAMAS CON ÁREAS DENSAS.
- IMAGEN NODULAR DE NATURALEZA A DETERMINAR EN LA MAMA IZQUIERDA.
- BI-RADS 0 (Según la ACR). Requerirá de estudio complementario.
RECOMENDACIONES:
- SE SUGIERE ECOGRAFÍA MAMARIA PARA POSTERIOR RECATEGORIZACIÓN.